Edad: 62 años
Motivo del estudio: Control
Antecedentes familiares: No
Tratamiento hormonal: No
Última menstruación: hace 12 años
Número de hijos: 3
MAMOGRAFÍA DIGITALIZADA BILATERAL CRÁNEO-CAUDAL Y MEDIO LATERAL OBLÍCUAS
No se observan alteraciones cutáneas ni del pezón.
Las mamas están compuestas por sectores dispersos de densidad fibroglandular (mamas tipo b).
No se observan calcificaciones sospechosas.
Se visualizan calcificaciones vasculares incipientes en ambas mamas.
Las regiones pectoaxilares abarcadas se presentan libres.
Sin cambios significativos con respecto a mamografía anterior.
CONCLUSIÓN:
- Calcificaciones con caracteres benignos en ambas mamas.
- Bi-rads 2 (según la ACR).
RECOMENDACIONES:
- Se sugiere control mamográfico anual.